Edad: 56 años
Motivo del estudio: Control
Antecedentes familiares: No
Tratamiento hormonal: No
Última menstruación: hace 20 años
Hijos: 2
MAMOGRAFÍA DIGITALIZADA BILATERAL CRÁNEO-CAUDAL Y MEDIO LATERAL OBLÍCUAS
No se observan alteraciones cutáneas ni del pezón.
Las mamas se presentan heterogéneamente densas en ambos cuadrantes superoexternos, que podría ocultar algunos nódulos pequeños, el resto de las dos mamas se compone de sectores dispersos de densidad fibroglandular (ACR tipo c).
En ambas mamas impresionan algunas opacidades nodulares ovaladas, isodensas y de márgenes oscurecidos, que miden entre 4 y 6 mm de diámetro mayor.
No se visualizan calcificaciones sospechosas de malignidad.
Imágenes nodulares con caracteres ganglionares, en ambas regiones pectoaxilares.
No se cuenta con estudios previos para informe comparativo.
IMPRESIÓN DIAGNOSTICA Y VALORACIÓN:
- Mamas con áreas densas.
- Opacidades nodulares, de naturaleza a determinar, en ambas mamas.
- BI-RADS ® 0 (según la ACR). Requerirá de estudio complementario.
RECOMENDACIONES:
- Se sugiere correlación con ecografía mamaria para posterior recategorización.